Edad: 59 años
Motivo del estudio: Control
Antecedentes familiares: Tía(s)
Terapia hormonal: No
Última menstruación: hace 14 años
Hijos: 5

MAMOGRAFÍA DIGITAL BILATERAL CRÁNEO-CAUDAL Y MEDIO LATERAL OBLÍCUAS
NO SE OBSERVAN ALTERACIONES CUTÁNEAS NI DEL PEZÓN.
LAS MAMAS SE PRESENTAN HETEROGÉNEAMENTE DENSAS QUE PODRÍA OCULTAR ALGUNOS NÓDULOS PEQUEÑOS (MAMAS TIPO C).
EN AMBAS MAMAS IMPRESIONAN ALGUNAS OPACIDADES NODULARES OVALADAS, ISODENAS Y DE MÁRGENES OSCURECIDOS, QUE MIDEN ENTRE 3 Y 6 MM DE DIÁMETRO MAYOR.
NO SE OBSERVAN CALCIFICACIONES SOSPECHOSAS.
SE VISUALIZAN CALCIFICACIONES AISLADAS CON CARACTERES DE BENIGNIDAD EN AMBAS MAMAS.
IMÁGENES NODULARES CON CARACTERES GANGLIONARES EN AMBAS REGIONES PECTOAXILARES.
REGIÓN PECTOAXILAR IZQUIERDA LIGERAMENTE PROMINENTE, A EXPENSAS DE TEJIDO ADIPOSO.
SIN CAMBIOS SIGNIFICATIVOS CON RESPECTO A MAMOGRAFÍA ANTERIOR.
CONCLUSIÓN:
- MAMAS CON ÁREAS DENSAS.
- OPACIDADES NODULARES DE NATURALEZA A DETERMINAR EN AMBAS MAMAS.
- CALCIFICACIONES CON CARACTERES BENIGNOS EN AMBAS MAMAS.
- BI-RADS 0 (Según la ACR). Requerirá de estudio complementario.
RECOMENDACIONES:
- SE SUGIERE ECOGRAFÍA MAMARIA PARA POSTERIOR RECATEGORIZACIÓN.